Edad: 40 años
Motivo: Primer control mamográfico
Antecedentes familiares: No
Terapia hormonal: No
FUM: este mes
Hijos: 2
MAMOGRAFÍA DIGITALIZADA BILATERAL CRÁNEO-CAUDAL Y MEDIO LATERAL OBLÍCUAS
NO SE OBSERVAN ALTERACIONES CUTÁNEAS NI DEL PEZÓN.
LAS MAMAS SE PRESENTAN HETEROGÉNEAMENTE DENSAS QUE PODRÍA OCULTAR ALGUNOS NÓDULOS PEQUEÑOS (MAMAS TIPO C).
NO SE OBSERVAN CALCIFICACIONES SOSPECHOSAS.
LAS REGIONES PECTOAXILARES ABARCADAS SE PRESENTAN LIBRES.
CONCLUSIÓN:
- MAMAS CON ÁREAS DENSAS.
- BI-RADS 1 (Según la ACR).
RECOMENDACIONES:
- SE SUGIERE CORRELACIÓN CON ECOGRAFÍA MAMARIA DEBIDO AL PATRÓN MAMOGRÁFICO.